Edad: 55 años
Motivo del estudio: Control
Historia familiar: No
Tratamiento hormonal: No
Última menstruación: hace 6 años
Número de hijos: 1

MAMOGRAFÍA DIGITALIZADA BILATERAL CRÁNEO-CAUDAL Y MEDIO LATERAL OBLÍCUAS
No se observan alteraciones cutáneas ni del pezón.
Las mamas están compuestas por sectores dispersos de densidad fibroglandular (ACR tipo b).
Se observan calcificaciones aisladas, con caracteres de benignidad, en la mama derecha.
No se visualizan calcificaciones sospechosas de malignidad.
Imágenes nodulares con caracteres ganglionares, en ambas regiones pectoaxilares.
Sin cambios significativos con respecto a mamografía anterior.
CONCLUSIÓN Y VALORACIÓN:
- Calcificaciones con caracteres benignos en la mama derecha.
- BI-RADS ® 2 (según la ACR).
RECOMENDACIONES:
- Se sugiere control mamográfico anual.